Edad: 48 años
Motivo: Control
Antecedentes familiares: No
Terapia hormonal: No
Última menstruación: el mes pasado
Número de hijos: 0
MAMOGRAFÍA DIGITALIZADA BILATERAL CRÁNEO-CAUDAL Y MEDIO LATERAL OBLÍCUAS
No se observan alteraciones cutáneas ni del pezón.
Las mamas están compuestas por sectores dispersos de densidad fibroglandular (ACR tipo b).
En el CSE, plano medio de la mama izquierda, se visualiza un área de asimetría focal, la cual requerirá de evaluación complementaria.
No se evidencian calcificaciones sospechosas de malignidad.
Imágenes nodulares con caracteres ganglionares, en ambas regiones pectoaxilares.
No se cuenta con estudios previos para informe comparativo.
CONCLUSIÓN Y VALORACIÓN:
- Área de asimetría focal en mama izquierda.
- BI-RADS ® 0 (según la ACR).
RECOMENDACIONES:
- Se sugiere ecografía mamaria para posterior recategorización.